Edad: 65 años
Motivo del estudio: Control
Historia familiar: No
Terapia hormonal: No
FUM: hace 24 años
Número de hijos: 2

MAMOGRAFÍA DIGITALIZADA BILATERAL CRÁNEO-CAUDAL Y MEDIO LATERAL OBLÍCUAS
No se observan alteraciones cutáneas ni del pezón.
Las mamas se presentan heterogéneamente densas que podría ocultar algunos nódulos pequeños (ACR tipo c).
En ambas mamas impresionan algunas opacidades nodulares ovaladas, isodensas y de márgenes oscurecidos, que miden entre 3 y 6 mm de diámetro mayor, no descritas en mamografía anterior.
Se evidencian calcificaciones vasculares incipientes y puntiformes aisladas en ambas mamas y una calcificación anular en la mama izquierda.
No se visualizan calcificaciones sospechosas de malignidad.
Imágenes nodulares con caracteres ganglionares en ambas regiones pectoaxilares, algunos parcialmente visualizados.
CONCLUSIÓN Y VALORACIÓN:
- Mamas con áreas densas.
- Opacidades nodulares en ambas mamas, las cuales, según última ecografía mamaria con la que contamos, corresponderían a pequeños quistes simples.
- Calcificaciones con caracteres benignos en ambas mamas.
- BI-RADS ® 2 (según la ACR).
RECOMENDACIONES:
- Se sugiere correlación con ecografía mamaria actualizada y control mamográfico anual.